Edad: 43 años
Indicación: Primer control mamográfico
Historia familiar: No
Terapia hormonal: No
FUM: este mes
Hijos: 0
MAMOGRAFÍA DIGITALIZADA BILATERAL CRÁNEO-CAUDAL Y MEDIO LATERAL OBLÍCUAS
No se observan alteraciones cutáneas ni del pezón.
Las mamas se presentan heterogéneamente densas que podría ocultar algunos nódulos pequeños (ACR tipo c).
En la región retroareolar de la mama derecha, llama la atención un área de asimetría focal, la cual requerirá de evaluación complementaria.
En el CSE, plano medio de la mama izquierda, se observa una opacidad nodular ovalada, isodensa, circunscrita, de 6 mm de diámetro mayor (¿GLI?).
No se visualizan calcificaciones sospechosas de malignidad.
Imágenes nodulares con caracteres ganglionares, en ambas regiones pectoaxilares.
No se cuenta con estudios previos para informe comparativo.
IMPRESIÓN DIAGNÓSTICA Y VALORACIÓN:
- Mamas con áreas densas.
- Área de asimetría focal retroareolar derecha.
- Opacidad nodular, de naturaleza a determinar, en la mama izquierda.
- BI-RADS ® 0 (según la ACR). Requerirá de estudio complementario.
RECOMENDACIONES:
- Se sugiere correlación con ecografía mamaria para posterior recategorización.